Edad: 43 años
Indicación: Control
Antecedentes familiares: No
Terapia hormonal: No
Última menstruación: este mes
Número de hijos: 3
MAMOGRAFÍA DIGITALIZADA BILATERAL CRÁNEO-CAUDAL Y MEDIO LATERAL OBLÍCUAS
No se observan alteraciones cutáneas ni del pezón.
Las mamas se presentan heterogéneamente densas que podría ocultar algunos nódulos pequeños (ACR tipo c).
En la mama derecha, se visualizan al menos dos opacidades nodulares de baja densidad, que miden en promedio 6 mm de diámetro mayor, las cuales, según la ectoscopía, corresponderían a nevus cutáneos.
No se observan calcificaciones sospechosas.
Se evidencian calcificaciones redondeadas aisladas en ambas mamas.
Imágenes nodulares con caracteres ganglionares en ambas regiones pectoaxilares.
En estudio actual no logramos delimitar imagen nodular en mama izquierda, visualizada en mamografía anterior.
CONCLUSIÓN:
- Mamas con áreas densas.
- Calcificaciones con caracteres benignos en ambas mamas.
Ecografía mamaria previa informa quistes simples en mama izquierda.
- BI-RADS ® 2 (según la ACR).
RECOMENDACIONES:
- Se sugiere correlación con ecografía mamaria actualizada y control mamográfico anual.